EDAD: 57 años
MOTIVO: Control
ANTECEDENTES FAMILIARES: No
TERAPIA HORMONAL: No
FUM: hace 12 años
NÚMERO DE HIJOS: 2

MAMOGRAFÍA DIGITALIZADA BILATERAL CRÁNEO-CAUDAL Y MEDIO LATERAL OBLÍCUAS
NO SE OBSERVAN ALTERACIONES CUTÁNEAS NI DEL PEZÓN.
LAS MAMAS ESTÁN COMPUESTAS POR SECTORES DISPERSOS DE DENSIDAD FIBROGLANDULAR (MAMAS TIPO B).
NO SE OBSERVAN CALCIFICACIONES SOSPECHOSAS.
SE VISUALIZAN CALCIFICACIONES PUNTIFORMES AISALADAS EN AMBAS MAMAS Y UNA ANULAR EN LA MAMA DERECHA.
IMÁGENES NODULARES CON CARACTERES GANGLIONARES EN AMBAS REGIONES PECTOAXILARES.
EN ESTUDIO ACTUAL NO LOGRAMOS DELIMITAR IMÁGENES NODULARES EN AMBAS MAMAS, VISUALIZADOS EN MAMOGRAFÍA ANTERIOR
CONCLUSIÓN:
- CALCIFICACIONES CON CARACTERES BENIGNOS EN AMBAS MAMAS.
- BI-RADS 2 (Según la ACR).
RECOMENDACIONES:
- SE SUGIERE CORRELACIÓN CON ECOGRAFÍA MAMARIA Y CONTROL MAMOGRÁFICO ANUAL.